Edad: 42 años
Motivo del estudio: Nódulo mamario izquierdo
Historia familiar: No
Tratamiento hormonal: No
FUM: este mes
Hijos: 2

MAMOGRAFÍA DIGITALIZADA BILATERAL CRÁNEO-CAUDAL Y MEDIO LATERAL OBLÍCUAS
No se observan alteraciones cutáneas ni del pezón.
Las mamas se presentan heterogéneamente densas que podría ocultar algunos nódulos pequeños (ACR tipo c).
En ambas mamas impresionan algunas áreas de asimetrías, de aspecto nodular, ya delimitadas en mamografía anterior.
Se evidencian calcificaciones anulares aisladas, con caracteres de calcificaciones cutáneas, en ambas mamas.
No se visualizan calcificaciones sospechosas de malignidad.
Imágenes nodulares visualizados parcialmente, con caracteres ganglionares en la región pectoaxilar derecha.
IMPRESIÓN DIAGNÓSTICA Y VALORACIÓN:
- Mamas con áreas densas.
- Asimetrías nodulares bilaterales, las cuales, según ecografía mamaria con la que contamos, corresponderían, las del lado derecho a quistes simples, y las del izquierdo, a formaciones hipoecogénicas.
- Calcificaciones con caracteres benignos en ambas mamas.
- En confrontación mamográfica y ecográfica, corresponde a BI-RADS ® 3 (según la ACR).
RECOMENDACIONES:
- Se sugiere control semestral.